Edad: 43 años
Indicación: Control
Antecedentes familiares: No
Terapia hormonal: ACO
FUM: el mes pasado
Número de hijos: 2
MAMOGRAFÍA DIGITALIZADA BILATERAL CRÁNEO-CAUDAL Y MEDIO LATERAL OBLÍCUAS
No se observan alteraciones cutáneas ni del pezón.
Las mamas se presentan heterogéneamente densas que podría ocultar algunos nódulos pequeños (mamas tipo c).
En ambas mamas se visualizan algunas opacidades nodulares ovaladas, isodensas y de márgenes oscurecidos, la de mejor delimitación y mayor tamaño se ubica en el CSE, plano medio-posterior de la mama derecha, y mide 15 mm de diámetro mayor.
No se observan calcificaciones sospechosas.
Se evidencian calcificaciones puntiformes aisladas en ambas mamas.
Imágenes nodulares con caracteres ganglionares en ambas regiones pectoaxilares.
CONCLUSIÓN:
- Mamas con áreas densas.
- Opacidades nodulares de naturaleza a determinar en ambas mamas.
- Calcificaciones con caracteres benignos en ambas mamas.
- Bi-rads 0 (según la ACR). Requerirá de estudio complementario.
RECOMENDACIONES:
- Se sugiere ecografía mamaria para posterior recategorización.